Edad: 69 años
Indicación: Control
Historia familiar: No
Terapia hormonal: No
FUM: hace 13 años
Número de hijos: 0
MAMOGRAFÍA DIGITAL BILATERAL CRÁNEO-CAUDAL Y MEDIO LATERAL OBLÍCUAS
No se observan alteraciones cutáneas. Impresiona pezón umbilicado izquierdo.
Las mamas están compuestas por sectores dispersos de densidad fibroglandular (mamas tipo b).
En el CSE, plano medio de la mama izquierda, se visualiza un área de asimetría focal, ya visualizada en estudios anteriores y la cual no presenta cambios significativos.
No se observan calcificaciones sospechosas.
Se evidencian calcificaciones puntiformes aisladas en ambas mamas.
Imágenes nodulares con caracteres ganglionares en ambas regiones pectoaxilares.
Sin cambios significativos con respecto a mamografías anteriores.
CONCLUSIÓN:
- Área de asimetría focal ya conocida y sin cambios en la mama izquierda.
- Calcificaciones con caracteres benignos en ambas mamas.
- Bi-rads 2 (según la ACR).
SUGERENCIA:
- Se sugiere correlación con ecografía mamaria y control mamográfico anual.